Edad: 68 años
Motivo del estudio: Primer control mamográfico
Antecedentes familiares: No
Terapia hormonal: No
FUM: hace 21 años
Hijos: 2

MAMOGRAFÍA DIGITAL BILATERAL CRÁNEO-CAUDAL Y MEDIO LATERAL OBLÍCUAS
NO SE OBSERVAN ALTERACIONES CUTÁNEAS NI DEL MAMELÓN.
LAS MAMAS SE PRESENTAN HETEROGÉNEAMENTE DENSAS QUE PODRÍA OCULTAR ALGUNOS NÓDULOS PEQUEÑOS (MAMAS TIPO C).
EN EL CII, PLANO MEDIO DE LA MAMA DERECHA, SE VISUALIZA UNA IMAGEN NODULAR OVALADA, ISODENSA, CIRCUNSCRITA, DE 11 MM DE DIÁMETRO MAYOR.
NO SE OBSERVAN CALCIFICACIONES SOSPECHOSAS.
SE EVIDENCIAN CALCIFICACIONES PUNTIFORMES AISLADAS EN AMBAS MAMAS.
IMÁGENES NODULARES CON CARACTERES GANGLIONARES EN AMBAS REGIONES PECTOAXILARES.
CONCLUSIÓN:
- MAMAS CON ÁREAS DENSAS.
- IMAGEN NODULAR DE NATURALEZA A DETERMINAR EN MAMA DERECHA.
- CALCIFICACIONES CON CARACTERES BENIGNOS EN AMBAS MAMAS.
- BI-RADS 0 (Según la ACR). Requerirá de estudio complementario.
RECOMENDACIONES:
- SE SUGIERE ECOGRAFÍA MAMARIA PARA POSTERIOR RECATEGORIZACIÓN.